Edad: 44 años
Indicación: Control
Antecedentes familiares: No
Terapia hormonal: ACO
Número de hijos: 2
MAMOGRAFÍA DIGITALIZADA BILATERAL CRÁNEO-CAUDAL Y MEDIO LATERAL OBLÍCUAS
No se observan alteraciones cutáneas ni del pezón.
Las mamas se presentan heterogéneamente densas que podría ocultar algunos nódulos pequeños (ACR tipo c).
En ambas mamas impresionan algunas opacidades nodulares ovaladas, isodensas y de márgenes oscurecidos, que miden entre 4 y 6 mm de diámetro mayor, ya delimitadas en mamografía anterior.
No se visualizan calcificaciones sospechosas de malignidad.
Se evidencian calcificaciones redondeadas aisladas en ambas mamas.
Imagen nodular visualizado parcialmente, con carácter ganglionar, en la región pectoaxilar derecha.
CONCLUSIÓN Y VALORACIÓN:
- Mamas con áreas densas.
- Opacidades nodulares de naturaleza a determinar en ambas mamas.
- Calcificaciones con caracteres benignos en ambas mamas.
- BI-RADS ® 0 (según la ACR).
RECOMENDACIONES:
- Se sugiere correlación con ecografía mamaria para posterior recategorización.